Edad: 62 años
Motivo: Control
Antecedentes familiares: No
Terapia hormonal: No
FUM: hace 14 años
Hijos: 4
MAMOGRAFÍA DIGITALIZADA BILATERAL CRÁNEO-CAUDAL Y MEDIO LATERAL OBLÍCUAS
No se observan alteraciones cutáneas. Impresiona pezón umbilicado izquierdo.
Las mamas se presentan heterogéneamente densas que podría ocultar algunos nódulos pequeños (ACR tipo c).
En el CSE, plano posterior de la mama izquierda, se observa una pequeña imagen nodular redondeada, isodensa, circunscrita, de 3 mm de diámetro, con caracteres de ganglio linfático intramamario.
Se evidencian calcificaciones puntiformes aisladas en ambas mamas.
No se visualizan calcificaciones sospechosas de malignidad.
Imágenes nodulares con caracteres ganglionares en ambas regiones pectoaxilares.
Sin cambios significativos con respecto a mamografía anterior.
IMPRESIÓN DIAGNÓSTICA Y VALORACIÓN:
- Mamas con áreas densas.
- Imagen nodular con carácter de GLI en la mama izquierda.
- Calcificaciones con caracteres benignos en ambas mamas.
- BI-RADS ® 2 (según la ACR).
RECOMENDACIONES:
- Se sugiere correlación con ecografía mamaria debido al patrón mamográfico y control mamográfico anual.